Edad: 56 años
Motivo del estudio: Control
Historia familiar: Prima(s)
Tratamiento hormonal: T4
Última menstruación: hace 25 años
Hijos: 3

MAMOGRAFÍA DIGITAL BILATERAL CRÁNEO-CAUDAL Y MEDIO LATERAL OBLÍCUAS
NO SE OBSERVAN ALTERACIONES CUTÁNEAS. IMPRESIONA PEZÓN UMBILICADO BILATERAL.
LAS MAMAS ESTÁN COMPUESTAS POR TEJIDO ADIPOSO CASI EN SU TOTALIDAD (TIPO A).
NO SE OBSERVAN CALCIFICACIONES SOSPECHOSAS.
SE EVIDENCIAN CALCIFICACIONES VASCULARES INCIPIENTES Y PUNTIFORMES AISLADAS EN AMBAS MAMAS.
IMÁGENES NODULARES CON CARACTERES GANGLIONARES EN AMBAS REGIONES PECTOAXILARES.
SIN CAMBIOS SIGNIFICATIVOS CON RESPECTO A MAMOGRAFÍAS ANTERIORES REALIZADAS EN EL 2019 Y 2021 EN ESTE MISMO SERVICIO.
CONCLUSIÓN:
- CALCIFICACIONES CON CARACTERES BENIGNOS EN AMBAS MAMAS.
- BI-RADS 2 (Según la ACR).
RECOMENDACIONES:
- SE SUGIERE CONTROL MAMOGRÁFICO ANUAL.